EDAD: 47 años
MOTIVO DEL ESTUDIO: Control
ANTECEDENTES FAMILIARES: No
TRATAMIENTO HORMONAL: No
ÚLTIMA MENSTRUACIÓN: hace 3 años
HIJOS: 2
MAMOGRAFÍA DIGITALIZADA BILATERAL CRÁNEO-CAUDAL Y MEDIO LATERAL OBLÍCUAS
No se observan alteraciones cutáneas ni del pezón.
Las mamas se presentan heterogéneamente densas que podrían ocultar algunos nódulos pequeños (mamas tipo c).
En el CII, plano profundo de la mama derecha, impresiona un área de asimetría focal, ya visualizada en mamografía anterior y la cual requerirá de evaluación complementaria.
En el CSE, plano posterior de la mama izquierda, se observan al menos dos pequeñas imágenes nodulares redondeadas, isodensas, circunscritas, que miden en promedio 3 mm de diámetro cada una, con caracteres de ganglios linfáticos intramamarios.
No se observan calcificaciones sospechosas.
Se evidencian calcificaciones puntiformes aisladas en ambas mamas.
Imágenes nodulares con caracteres ganglionares en ambas regiones pectoaxilares.
CONCLUSIÓN:
- Mamas con áreas densas.
- Área de asimetría focal en la mama derecha.
- Imágenes nodulares con caracteres de GLI en la mama izquierda.
- Calcificaciones con caracteres benignos en ambas mamas.
- Bi-rads 0 (según la ACR). Requerirá de estudio complementario.
RECOMENDACIONES:
- Se sugiere ecografía mamaria para posterior recategorización.